Edad: 59 años
Motivo: Control
Antecedentes familiares: No
Tratamiento hormonal: No
Última menstruación: hace 4 años
Número de hijos: 2

MAMOGRAFÍA DIGITALIZADA BILATERAL CRÁNEO-CAUDAL Y MEDIO LATERAL OBLÍCUAS
No se observan alteraciones cutáneas ni del pezón.
Las mamas se presentan heterogéneamente densas, que podría ocultar algunos nódulos pequeños, observándose mayor confluencia estromal en ambas regiones retroareolares (ACR tipo c).
En la mama derecha, se visualizan algunas opacidades nodulares ovaladas, isodensas y de márgenes oscurecidos, la de mejor delimitación y mayor tamaño se ubica en el CSE, plano medio, y mide 13 mm de diámetro mayor.
Se evidencian calcificaciones puntiformes aisladas en ambas mamas.
No se observan calcificaciones sospechosas de malignidad.
Imágenes nodulares con caracteres ganglionares en ambas regiones pectoaxilares, la del lado derecho parcialmente visualizada, y la del izquierdo, con calcificaciones asociadas.
Regiones pectoaxilares ligeramente prominentes, a expensas de tejido adiposo.
CONCLUSIÓN:
- Mamas con áreas densas.
- Opacidades nodulares de naturaleza a determinar en la mama derecha.
- Calcificaciones con caracteres benignos en ambas mamas.
- BI-RADS ® 0 (según la ACR).
RECOMENDACIONES:
- Se sugiere ecografía mamaria bilateral para posterior recategorización.